Edad: 47 años
Motivo: Mastalgia izquierda - Control
Antecedentes familiares: No
Tratamiento hormonal: No
FUM: hace más de 1 año
Número de hijos: 5
MAMOGRAFÍA DIGITALIZADA BILATERAL CRÁNEO-CAUDAL Y MEDIO LATERAL OBLÍCUAS
NO SE OBSERVAN ALTERACIONES CUTÁNEAS.
LAS MAMAS SE PRESENTAN HETEROGÉNEAMENTE DENSAS QUE PODRÍA OCULTAR ALGUNOS NÓDULOS PEQUEÑOS (MAMAS TIPO C).
EN LA INCIDENCIA MLO, REGIÓN SUPERIOR, PLANO POSTERIOR DE LA MAMA DERECHA, SE VISUALIZAN TRES IMÁGENES NODULARES OVALADAS, ISODENSAS, CIRCUNSCRITAS, QUE MIDEN ENTRE 3 Y 6 MM DE DIÁMETRO MAYOR, COMPATIBLES CON GANGLIOS LINFÁTICOS INTRAMAMARIOS.
NO SE OBSERVAN CALCIFICACIONES SOSPECHOSAS.
SE EVIDENCIAN CALCIFICACIONES PUNTIFORMES AISLADAS EN AMBAS MAMAS.
IMÁGENES NODULARES CON CARACTERES GANGLIONARES EN AMBAS REGIONES PECTOAXILARES.
REGIÓN PECTOAXILAR IZQUIERDA LIGERAMENTE PROMINENTE, A EXPENSAS DE TEJIDO ADIPOSO.
CONCLUSIÓN:
- MAMAS CON ÁREAS DENSAS.
- IMÁGENES NODULARES CON CARACTERES DE GLI EN LA MAMA DERECHA.
- CALCIFICACIONES CON CARACTERES BENIGOS EN AMBAS MAMAS.
- BI-RADS 2 (Según la ACR).
RECOMENDACIONES:
- SE SUGIERE CORRELACIÓN CON ECOGRAFÍA MAMARIA DEBIDO AL PATRÓN MAMOGRÁFICO.